Edad: 36 años
Motivo: Primer control mamográfico
Historia familiar: No
Tratamiento hormonal: No
Última menstruación: este mes
Hijos: 1

MAMOGRAFÍA DIGITALIZADA BILATERAL CRÁNEO-CAUDAL Y MEDIO LATERAL OBLÍCUAS
No se observan alteraciones cutáneas ni del pezón.
Las mamas se presentan heterogéneamente densas que podrían ocultar algunos nódulos pequeños (ACR tipo c).
En la incidencia CC de la mama derecha, impresionan algunas áreas de asimetrías, de aspecto nodular, las cuales requerirán de evaluación complementaria.
No se visualizan calcificaciones sospechosas de malignidad.
Se evidencian calcificaciones redondeadas aisladas en ambas mamas.
Imágenes nodulares con caracteres ganglionares en la región pectoaxilar izquierda.
No se cuenta con estudios anteriores para informe comparativo.
CONCLUSIÓN Y VALORACIÓN:
- Mamas con áreas densas.
- Asimetrías nodulares en la mama derecha.
- Calcificaciones con caracteres benignos en ambas mamas.
- BI-RADS ® 0 (según la ACR).
RECOMENDACIONES:
- Se sugiere ecografía mamaria para posterior recategorización.